Edad: 43 años
Motivo: Control
Antecedentes familiares: No
Tratamiento hormonal: No
FUM: hace 3 años
Número de hijos: 2
MAMOGRAFÍA DIGITALIZADA BILATERAL CRÁNEO-CAUDAL Y MEDIO LATERAL OBLÍCUAS
No se observan alteraciones cutáneas ni del pezón.
Las mamas se presentan heterogéneamente densas que podría ocultar algunos nódulos pequeños (ACR tipo c).
En ambas mamas impresionan algunas áreas de asimetrías, de aspecto nodular, ya visualizadas en mamografía anterior, y las cuales requerirán de evaluación ecográfica complementaria.
Se evidencian calcificaciones redondeadas aisladas en ambas mamas.
No se observan calcificaciones sospechosas de malignidad.
Imágenes nodulares con caracteres ganglionares en ambas regiones pectoaxilares.
CONCLUSIÓN Y VALORACIÓN:
- Mamas con áreas densas.
- Asimetrías nodulares bilaterales.
- Calcificaciones con caracteres benignos en ambas mamas.
- BI-RADS ® 0 (según la ACR). Requerirá de imágenes adicionales.
RECOMENDACIONES:
- Se sugiere correlación con ecografía mamaria para posterior recategorización.